Edad: 48 años
Motivo: Nódulo móvil de 2 cm en el CSE de la mama izquierda
Antecedentes familiares: No
Tratamiento hormonal: No
FUM: hace 8 meses
Número de hijos: 1
MAMOGRAFÍA DIGITALIZADA BILATERAL CRÁNEO-CAUDAL Y MEDIO LATERAL OBLÍCUAS
No se observan alteraciones cutáneas ni del pezón.
Las mamas se presentan heterogéneamente densas que podría ocultar algunos nódulos pequeños (mamas tipo c).
No se observan calcificaciones sospechosas.
Se evidencian calcificaciones redondeadas aisladas en ambas mamas.
Imágenes nodulares visualizados parcialmente, con caracteres ganglionares, en ambas regiones pectoaxilares.
Sin cambios significativos con respecto a mamografía anterior.
CONCLUSIÓN:
- Mamas con áreas densas.
- Calcificaciones con caracteres benignos en ambas mamas.
- Bi-rads 2 (según la ACR).
RECOMENDACIONES:
- Se sugiere correlación con ecografía mamaria debido al antecedente de la paciente y al patrón mamográfico.